Edad: 66 años
Motivo del estudio: Control
Historia familiar: No
Terapia hormonal: T4
FUM: hace 19 años
Número de hijos: 4
MAMOGRAFÍA DIGITAL BILATERAL CRÁNEO-CAUDAL Y MEDIO LATERAL OBLÍCUAS
NO SE OBSERVAN ALTERACIONES CUTÁNEAS NI DEL MAMELÓN.
LAS MAMAS ESTÁN COMPUESTAS POR TEJIDO ADIPOSO CASI EN SU TOTALIDAD (MAMAS TIPO A).
NO SE OBSERVAN CALCIFICACIONES SOSPECHOSAS.
SE EVIDENCIAN CALCIFICACIONES PUNTIFORMES AISLADAS EN AMBAS MAMAS.
IMÁGENES NODULARES CON CARACTERES GANGLIONARES EN AMBAS REGIONES PECTOAXILARES.
SIN CAMBIOS SIGNIFICATIVOS CON RESPECTO A MAMOGRAFÍA ANTERIOR REALIZADA EN FECHA 17-12-19 EN ESTE MISMO SERVICIO.
CONCLUSIÓN:
- CALCIFICACIONES CON CARACTERES BENIGNOS EN AMBAS MAMAS.
- BI-RADS 2 (Según la ACR).
RECOMENDACIONES:
- SE SUGIERE CONTROL ANUAL.